EDAD: 34 años
INDICACIÓN: Control
ANTECEDENTES FAMILIARES: No
TRATAMIENTO HORMONAL: ACO
FUM: En Diciembre de 2019
NÚMERO DE HIJOS: 0

MAMOGRAFÍA DIGITAL BILATERAL CRÁNEO-CAUDAL Y MEDIO LATERAL OBLÍCUAS
NO SE OBSERVAN ALTERACIONES CUTÁNEAS NI DEL MAMELÓN.
LAS MAMAS SON MUY DENSAS, LO QUE DISMINUYE LA SENSIBILIDAD MAMOGRÁFICA (MAMAS TIPO D).
EN AMBAS MAMAS IMPRESIONAN ALGUNAS IMÁGENES NODULARES OVALADAS, ISODENSAS Y DE MÁRGENES OSCURECIDOS DEBIDO A LA SUPERPOSICIÓN DE TEJIDO GLANDULAR MAMARIO, POR LO QUE REQUERIRÁN DE EVALUACIÓN ECOGRÁFICA COMPLEMENTARIA.
NO SE OBSERVAN CALCIFICACIONES SOSPECHOSAS.
SE VISUALIZA UNA CALCIFICACIÓN GROSERA EN LA REGIÓN RETROAREOLAR DE LA MAMA DERECHA Y CALCIFICACIONES PUNTIFORMES AISLADAS EN AMBAS MAMAS.
IMÁGENES NODULARES CON CARACTERES GANGLIONARES EN AMBAS REGIONES PECTOAXILARES.
CONCLUSIÓN:
- MAMAS DENSAS.
- IMÁGENES NODULARES DE NATURALEZA A DETERMINAR EN AMBAS MAMAS.
- CALCIFICACIONES CON CARACTERES BENIGNOS EN AMBAS MAMAS.
- BI-RADS 0 (Según la ACR).
RECOMENDACIONES:
- SE SUGIERE CORRELACIÓN CON ECOGRAFÍA MAMARIA.